Edad: 60 años
Indicación: Control
Antecedentes familiares: Hermana(s)
Terapia hormonal: T4
Última menstruación: hace 13 años
Número de hijos: 4

MAMOGRAFÍA DIGITAL BILATERAL CRÁNEO-CAUDAL Y MEDIO LATERAL OBLÍCUAS
No se observan alteraciones cutáneas ni del pezón.
Las mamas están compuestas por sectores dispersos de densidad fibroglandular (tipo b).
En el CSE, plano medio de la mama derecha, impresiona un área de asimetría focal, ya visualizada en estudio anterior, y la cual requerirá de evaluación complementaria.
En ambas mamas se visualizan algunas opacidades nodulares ovaladas, isodensas y de márgenes oscurecidos, que miden entre 3 y 6 mm de diámetro mayor.
No se observan calcificaciones sospechosas.
Se evidencian calcificaciones puntiformes aisladas en ambas mamas.
Imágenes nodulares con caracteres ganglionares en ambas regiones pectoaxilares.
CONCLUSIÓN:
- Área de asimetría focal en mama derecha.
- Opacidades nodulares de naturaleza a determinar en ambas mamas.
- Calcificaciones con caracteres benignos en ambas mamas.
- Bi-rads 0 (según la ACR). Requerirá de estudio complementario.
RECOMENDACIONES:
- Se sugiere ecografía mamaria para posterior recategorización.